Edad: 42 años
Motivo: Control
Historia familiar: No
Terapia hormonal: No
FUM: hace 7 años
Hijos: 2
MAMOGRAFÍA DIGITAL BILATERAL CRÁNEO-CAUDAL Y MEDIO LATERAL OBLÍCUAS
NO SE OBSERVAN ALTERACIONES CUTÁNEAS NI DEL MAMELÓN.
LAS MAMAS SE PRESENTAN HETEROGÉNEAMENTE DENSAS QUE PODRÍA OCULTAR ALGUNOS NÓDULOS PEQUEÑOS (MAMAS TIPO C).
NO SE OBSERVAN CALCIFICACIONES SOSPECHOSAS.
SE EVIDENCIAN CALCIFICACIONES PUNTIFORMES AISLADAS EN AMBAS MAMAS.
EN REGIÓN PECTOAXILAR DERECHA SE OBSERVA ESTROMA MAMARIO ESCASO, COMPATIBLE CON MAMA SUPERNUMERARIA TIPO IV (CLASIFICACIÓN DE KAJAVA).
IMÁGENES NODULARES CON CARACTERES GANGLIONARES EN AMBAS REGIONES PECTOAXILARES.
SIN CAMBIOS SIGNIFICATIVOS CON RESPECTO A MAMOGRAFÍA ANTERIOR REALIZADA EN FECHA 05-02-19 EN ESTE MISMO SERVICIO.
CONCLUSIÓN:
- MAMAS CON ÁREAS DENSAS.
- CALCIFICACIONES CON CARACTERES BENIGNOS EN AMBAS MAMAS.
- IMAGEN COMPATIBLE CON MAMA AXILAR DERECHA.
- BI-RADS 2 (Según la ACR).
RECOMENDACIONES:
- SE SUGIERE CORRELACIÓN CON ECOGRAFÍA MAMARIA DEBIDO AL PATRÓN MAMOGRÁFICO.